Edad: 42 años
Motivo del estudio: Control
Antecedentes familiares: No
Tratamiento hormonal: No
FUM: este mes
Hijos: 2

MAMOGRAFÍA DIGITALIZADA BILATERAL CRÁNEO-CAUDAL Y MEDIO LATERAL OBLÍCUAS
No se observan alteraciones cutáneas ni del pezón.
Las mamas están compuestas por sectores dispersos de densidad fibroglandular (ACR tipo b).
Se evidencian calcificaciones redondeadas aisladas en ambas mamas.
No se visualizan calcificaciones sospechosas de malignidad.
Imagen nodular con carácter ganglionar, en la región pectoaxilar derecha.
Sin cambios significativos con respecto a mamografía anterior.
CONCLUSIÓN:
- Calcificaciones con caracteres benignos en ambas mamas.
- BI-RADS ® 2 (según la ACR).
RECOMENDACIONES:
- Se sugiere control anual.